Edad: 52 años
Indicación: Quemadura en mama derecha
Antecedentes familiares: No
Tratamiento hormonal: No
FUM: el mes pasado
Número de hijos: 2
MAMOGRAFÍA DIGITALIZADA BILATERAL CRÁNEO-CAUDAL Y MEDIO LATERAL OBLÍCUAS
Las mamas se presentan heterogéneamente densas que podría ocultar algunos nódulos pequeños (mamas tipo c).
En la mama derecha se observa engrosamiento cutáneo periareolar, a correlacionar con antecedente de la paciente.
En la región retroareolar de la mama derecha, impresiona área de asimetría focal, la cual requerirá de evaluación complementaria.
No se visualizan calcificaciones sospechosas.
Se evidencian calcificaciones puntiformes aisladas en ambas mamas.
Las regiones pectoaxilares abarcadas se presentan libres.
CONCLUSIÓN:
- Mamas con áreas densas.
- Área de asimetría focal en mama derecha.
- Calcificaciones con caracteres benignos en ambas mamas.
- Bi-rads 0 (según la ACR). Requerirá de estudio complementario.
RECOMENDACIONES:
- Se sugiere ecografía mamaria para posterior recategorización.